Edad: 34 años
Motivo del estudio: Control
Historia familiar: Hermana(s)
Tratamiento hormonal: No
FUM: hace 2 meses
Hijos: 0
MAMOGRAFÍA DIGITALIZADA BILATERAL CRÁNEO-CAUDAL Y MEDIO LATERAL OBLÍCUAS
No se observan alteraciones cutáneas ni del pezón.
Las mamas son muy densas, lo que disminuye la sensibilidad mamográfica (ACR tipo d).
En la unión de cuadrantes externos, plano medio de la mama derecha, impresiona una opacidad nodular ovalada, isodensa y de margen oscurecido, de 6 mm de diámetro mayor, no delimitada en mamografías anteriores.
No se visualizan calcificaciones sospechosas de malignidad.
Imágenes nodulares con caracteres ganglionares, en la región pectoaxilar derecha.
Ecografía mamaria con la que contamos informa mamas ecográficamente normales.
CONCLUSIÓN Y VALORACIÓN:
- Mamas densas.
- Opacidad nodular en mama derecha, sin traducción ecográfica.
- BI-RADS ® 2 (según la ACR).
RECOMENDACIONES:
- Se sugiere correlación con ecografía mamaria actualizada y controles según criterio del médico tratante.